Edad: 75 años
Motivo del estudio: Control
Antecedentes familiares: Prima(s)
Tratamiento hormonal: No
FUM: hace 16 años
Número de hijos: 5
MAMOGRAFÍA DIGITALIZADA BILATERAL CRÁNEO-CAUDAL Y MEDIO LATERAL OBLÍCUAS
No se observan alteraciones cutáneas ni del pezón.
Las mamas están compuestas por sectores dispersos de densidad fibroglandular (mamas tipo b).
No se observan calcificaciones sospechosas.
Se evidencian calcificaciones vasculares incipientes en ambas mamas.
En la región axilar derecha, se visualiza una pequeña imagen nodular, de 3 mm de diámetro, la cual, según la ectoscopía, correspondería a nevus cutáneo.
Imágenes nodulares con caracteres ganglionares, en la región pectoaxilar izquierda.
Sin cambios significativos con respecto a mamografía anterior.
CONCLUSIÓN:
- Calcificaciones con caracteres benignos en ambas mamas.
- BI-RADS ® 2 (según la ACR).
RECOMENDACIONES:
- Se sugiere control mamográfico anual.